Edad: 67 años
Motivo del estudio: Control
Historia familiar: No
Terapia hormonal: T4
Última menstruación: hace 20 años
Hijos: 5
MAMOGRAFÍA DIGITAL BILATERAL CRÁNEO-CAUDAL Y MEDIO LATERAL OBLÍCUAS
NO SE OBSERVAN ALTERACIONES CUTÁNEAS NI DEL MAMELÓN.
LAS MAMAS ESTÁN COMPUESTAS POR TEJIDO ADIPOSO CASI EN SU TOTALIDAD (MAMAS TIPO A).
NO SE OBSERVAN CALCIFICACIONES SOSPECHOSAS.
SE VISUALIZAN CALCIFICACIONES PUNTIFORMES AISLADAS EN AMBAS MAMAS.
LAS REGIONES PECTOAXILARES ABARCADAS SE PRESENTAN LIBRES.
SIN CAMBIOS SIGNIFICATIVOS CON RESPECTO A MAMOGRAFÍAS ANTERIOR REALIZADAS EN EL 2019 Y 2021 EN ESTE MISMO SERVICIO.
CONCLUSIÓN:
- CALCIFICACIONES CON CARACTERES BENIGNOS EN AMBAS MAMAS.
- BI-RADS 2 (Según la ACR).
RECOMENDACIONES:
- SE SUGIERE CONTROL MAMOGRÁFICO ANUAL.